Edad: 53 años
Motivo: Nódulos mamarios bilaterales por ecografía
Historia familiar: No
Tratamiento hormonal: No
FUM: hace 1 año
Hijos: 4

MAMOGRAFÍA DIGITALIZADA BILATERAL CRÁNEO-CAUDAL Y MEDIO LATERAL OBLÍCUAS
Las mamas se presentan heterogéneamente densas que podría ocultar algunos nódulos pequeños (mamas tipo c).
En ambas mamas impresionan algunas áreas de retracción cutánea y ligeras distorsiones de la arquitectura parenquimatosa, a correlacionar con antecedente quirúrgico.
No se observan calcificaciones sospechosas.
Se evidencian calcificaciones puntiformes aisladas en ambas mamas.
Imágenes nodulares con caracteres ganglionares en la región pectoaxilar derecha.
En estudio actual no logramos delimitar imágenes nodulares en mama izquierda, visualizadas en mamografía anterior.
CONCLUSIÓN:
-  Mamas con áreas densas.
- Áreas de distorsión parenquimatosa en ambas mamas, en probable relación a cambios posquirúrgicos
-  Calcificaciones con caracteres benignos en ambas mamas.
Ecografía mamaria previa informa quistes simples en ambas mamas.
-  BI-RADS ® 2 (según la ACR).
RECOMENDACIONES:
- Se sugiere correlación con ecografía mamaria actualizada debido al patrón mamográfico y al antecedente de la paciente y control mamográfico anual.